Edad: 67 años
Motivo del estudio: Control
Antecedentes familiares: No
Terapia hormonal: No
Última menstruación: hace 12 años
Número de hijos: 3
MAMOGRAFÍA DIGITAL BILATERAL CRÁNEO-CAUDAL Y MEDIO LATERAL OBLÍCUAS
NO SE OBSERVAN ALTERACIONES CUTÁNEAS NI DEL MAMELÓN.
LAS MAMAS ESTÁN COMPUESTAS POR SECTORES DISPERSOS DE DENSIDAD FIBROGLANDULAR (MAMAS TIPO B).
NO SE OBSERVAN CALCIFICACIONES SOSPECHOSAS.
SE VISUALIZAN CALCIFICACIONES PUNTIFORMES AISLADAS EN AMBAS MAMAS.
IMÁGENES NODULARES CON CARACTERES GANGLIONARES, EN AMBAS REGIONES PECTOAXILARES.
EN ESTUDIO ACTUAL IMPRESIONA UNA DISMINUCIÓN DE LA DENSIDAD MAMARIA EN RELACIÓN A MAMOGRAFÍAS ANTERIORES REALIZADAS EN EL 2017, 2018, 2019 Y 2021 EN ESTE MISMO SERVICIO.
ECOGRAFÍA MAMARIA PRACTICADA EN FECHA 09-02-21 INFORMA ESTUDIO SIN HALLAZGOS PATOLÓGICOS.
CONCLUSIÓN:
- CALCIFICACIONES CON CARACTERES BENIGNOS EN AMBAS MAMAS.
- BI-RADS 2 (Según la ACR).
RECOMENDACIONES:
- SE SUGIERE CONTROL MAMOGRÁFICO ANUAL.